Edad: 49 años
Motivo del estudio: Control
Historia familiar: No
Terapia hormonal: No
FUM: este mes
Hijos: 3

MAMOGRAFÍA DIGITAL BILATERAL CRÁNEO-CAUDAL Y MEDIO LATERAL OBLÍCUAS
NO SE OBSERVAN ALTERACIONES CUTÁNEAS NI DEL MAMELÓN.
LAS MAMAS SON MUY DENSAS, LO QUE DISMINUYE LA SENSIBILIDAD MAMOGRÁFICA (MAMAS TIPO D).
EN AMBAS MAMAS SE VISUALIZAN VARIAS IMÁGENES NODULARES OVALADAS, ISODENSAS, ALGUNAS CIRCUNSCRITAS Y OTRAS DE MÁRGENES OSCURECIDOS, QUE MIDEN ENTRE 6 Y 20 MM DE DIÁMETRO MAYOR, LAS CUALES REQUERIRÁN DE EVALUACIÓN ECOGRÁFICA.
NO SE OBSERVAN CALCIFICACIONES SOSPECHOSAS.
IMÁGENES NODULARES CON CARACTERES GANGLIONARES EN AMBAS REGIONES PECTOAXILARES.
CONCLUSIÓN:
- MAMAS DENSAS.
- IMÁGENES NODULARES DE NATURALEZA A DETERMINAR EN AMBAS MAMAS.
- BI-RADS 0 (Según la ACR). Requerirá de estudio complementario.
RECOMENDACIONES:
- SE SUGIERE ECOGRAFÍA MAMARIA PARA POSTERIOR RECATEGORIZACIÓN.